Edad: 55 años
Indicación: Paciente refiere secreción purulenta por ambos pezones desde hace 1 año
Antecedentes familiares: No
Terapia hormonal: No
FUM: hace 8 años
Hijos: 5
MAMOGRAFÍA DIGITALIZADA BILATERAL CRÁNEO-CAUDAL Y MEDIO LATERAL OBLÍCUAS
No se observan alteraciones cutáneas ni del pezón.
Las mamas están compuestas por sectores dispersos de densidad fibroglandular (ACR tipo b).
En el CSE, plano posterior de la mama izquierda, se observa una imagen nodular ovalada, isodensa, circunscrita, de 6 mm de diámetro mayor, con caracteres de ganglio linfático intramamario.
Se evidencian calcificaciones vasculares incipientes y puntiformes aisladas en ambas mamas.
No se visualizan calcificaciones sospechosas de malignidad.
Imágenes nodulares con caracteres ganglionares, en ambas regiones pectoaxilares.
No se cuenta con estudios previos para informe comparativo.
IMPRESIÓN DIAGNÓSTICA Y VALORACIÓN:
- Imagen nodular con carácter de GLI en mama izquierda.
- Calcificaciones con caracteres benignos en ambas mamas.
- BI-RADS ® 2 (según la ACR).
RECOMENDACIONES:
- Se sugiere control mamográfico anual.